Edad: 53 años
Motivo: Control
Historia familiar: Tía(s)
Terapia hormonal: No
FUM: hace 13 años
Número de hijos: 4
MAMOGRAFÍA DIGITAL BILATERAL CRÁNEO-CAUDAL Y MEDIO LATERAL OBLÍCUAS
NO SE OBSERVAN ALTERACIONES CUTÁNEAS. IMPRESIONA PEZÓN UMBILICADO BILATERAL.
LAS MAMAS ESTÁN COMPUESTAS POR SECTORES DISPERSOS DE DENSIDAD FIBROGLANDULAR (MAMAS TIPO B).
EN EL CSE, PLANO MEDIO DE LA MAMA IZQUIERDA, SE VISUALIZAN DOS PEQUEÑAS IMÁGENES NODULARES REDONDEADAS, ISODENSAS, CIRCUNSCRITAS, DE 2 Y 3 MM DE DIÁMETRO, CON CARACTERES DE GANGLIOS LINFÁTICOS INTRAMAMARIOS.
NO SE OBSERVAN CALCIFICACIONES SOSPECHOSAS.
SE EVIDENCIAN CALCIFICACIONES PUNTIFORMES AISLADAS EN AMBAS MAMAS Y DOS CALCIFICACIONES ANULARES EN LA MAMA IZQUIERDA.
IMÁGENES NODULARES CON CARACTERES GANGLIONARES EN AMBAS REGIONES PECTOAXILARES.
SIN CAMBIOS SIGNIFICATIVOS CON RESPECTO A MAMOGRAFÍAS ANTERIORES REALIZADAS EN EL 2018, 2019, 2020 Y 2021 EN ESTE MISMO SERVICIO.
CONCLUSIÓN:
- IMÁGENES NODULARES CON CARACTERES DE GLI EN LA MAMA IZQUIERDA.
- CALCIFICACIONES CON CARACTERES BENIGNOS EN AMBAS MAMAS.
- BI-RADS 2 (Según la ACR).
RECOMENDACIONES:
- SE SUGIERE CONTROL MAMOGRÁFICO ANUAL.